Edad: 40 años
Motivo del estudio: Control
Antecedentes familiares: No
Terapia hormonal: No
FUM: este mes
Hijos: 0

MAMOGRAFÍA DIGITALIZADA BILATERAL CRÁNEO-CAUDAL Y MEDIO LATERAL OBLÍCUAS
No se observan alteraciones cutáneas ni del pezón.
Las mamas son muy densas, lo que disminuye la sensibilidad mamográfica (ACR tipo d).
En ambas mamas impresionan áreas de asimetrías, de aspecto nodular, las cuales requerirán de evaluación complementaria.
Se evidencian calcificaciones puntiformes aisladas en ambas mamas.
No se visualizan calcificaciones sospechosas de malignidad.
Imágenes nodulares con caracteres ganglionares en ambas regiones pectoaxilares.
No se cuenta con estudios anteriores para informe comparativo.
CONCLUSIÓN Y VALORACIÓN:
- Mamas densas.
- Asimetrías nodulares bilaterales.
- Calcificaciones con caracteres benignos en ambas mamas.
- BI-RADS ® 0 (según la ACR). Requerirá de estudio complementario.
RECOMENDACIONES:
- Se sugiere ecografía mamaria para posterior recategorización.